Edad: 43 años
Indicación: ¿Punción de nódulo?
Historia familiar: No
Tratamiento hormonal: T4
FUM: este mes
Número de hijos: 1

MAMOGRAFÍA DIGITAL BILATERAL CRÁNEO-CAUDAL Y MEDIO LATERAL OBLÍCUAS
NO SE OBSERVAN ALTERACIONES CUTÁNEAS NI DEL PEZÓN.
LAS MAMAS SE PRESENTAN HETEROGÉNEAMENTE DENSAS QUE PODRÍA OCULTAR ALGUNOS NÓDULOS PEQUEÑOS (MAMAS TIPO C).
EN LA INCIDENCIA MLO, REGIÓN SUPERIOR DE LA MAMA IZQUIERDA, SE VISUALIZA UNA IMAGEN NODULAR OVALADA, ISODENSA Y DE MÁRGENES OSCURECIDOS, QUE MIDE 12 MM DE DIÁMETRO MAYOR, YA VISUALIZADA EN ÚLTIMA MAMOGRAFÍA.
NO SE OBSERVAN CALCIFICACIONES SOSPECHOSAS.
SE EVIDENCIAN CALCIFICACIONES PUNTIFORMES AISLADAS EN AMBAS MAMAS.
IMÁGENES NODULARES CON CARACTERES GANGLIONARES EN AMBAS REGIONES PECTOAXILARES.
CONCLUSIÓN:
- MAMAS CON ÁREAS DENSAS.
- IMAGEN NODULAR DE NATURALEZA A DETERMINAR EN LA MAMA IZQUIERDA.
- CALCIFICACIONES CON CARACTERES BENIGNOS EN AMBAS MAMAS.
- BI-RADS 0 (Según la ACR). Requerirá de estudio complementario.
RECOMENDACIONES:
- SE SUGIERE ECOGRAFÍA MAMARIA PARA POSTERIOR RECATEGORIZACIÓN.